Edad: 49 años
Motivo: Primer control mamográfico
Historia familiar: No
Tratamiento hormonal: No
Hijos: 6

MAMOGRAFÍA DIGITAL BILATERAL CRÁNEO-CAUDAL Y MEDIO LATERAL OBLÍCUAS
NO SE OBSERVAN ALTERACIONES CUTÁNEAS NI DEL MAMELÓN.
LAS MAMAS ESTÁN COMPUESTAS POR SECTORES DISPERSOS DE DENSIDAD FIBROGLANDULAR (MAMAS TIPO B).
EN LA UNIÓN DE CUADRANTES, PLANO MEDIO DE LA MAMA DERECHA, SE VISUALIZA UNA IMAGEN NODULAR OVALADA, ISODENSA Y DE MÁRGENES OSCURECIDOS, QUE MIDE 16 MM DE DIÁMETRO MAYOR Y LA CUAL REQUERIRÁ DE EVALUACIÓN ECOGRÁFICA.
NO SE OBSERVAN CALCIFICACIONES SOSPECHOSAS.
SE EVIDENCIAN CALCIFICACIONES PUNTIFORMES AISLADAS EN AMBAS MAMAS.
IMÁGENES NODULARES CON CARACTERES GANGLIONARES EN AMBAS REGIONES PECTOAXILARES.
CONCLUSIÓN:
- IMAGEN NODULAR DE NATURALEZA A DETERMINAR EN MAMA DERECHA.
- CALCIFICACIONES CON CARACTERES BENIGNOS EN AMBAS MAMAS.
- BI-RADS 0 (Según la ACR). Requerirá de estudio complementario.
RECOMENDACIONES:
- SE SUGIERE ECOGRAFÍA MAMARIA PARA POSTERIOR RECATEGORIZACIÓN.